Edad: 50 años
Motivo: Control
Antecedentes familiares: No
Terapia hormonal: T4
Última menstruación: el mes pasado
Hijos: 4
MAMOGRAFÍA DIGITALIZADA BILATERAL CRÁNEO-CAUDAL Y MEDIO LATERAL OBLÍCUAS
No se observan alteraciones cutáneas ni del pezón.
Las mamas están compuestas por tejido adiposo casi en su totalidad (ACR tipo a).
En el CSE, plano posterior de la mama derecha, se visualiza una pequeña imagen nodular ovalada, isodensa, circunscripta, de 5 mm de diámetro mayor, con caracteres de ganglio linfático intramamario.
No se visualizan calcificaciones sospechosas de malignidad.
Se evidencian calcificaciones vasculares incipientes en ambas mamas.
Imágenes nodulares con caracteres ganglionares en ambas regiones pectoaxilares.
Sin cambios significativos con respecto a mamografía anterior.
CONCLUSIÓN Y VALORACIÓN:
- Imagen nodular con carácter de GLI en mama derecha.
- Calcificaciones con caracteres benignos en ambas mamas.
- BI-RADS ® 2 (según la ACR).
RECOMENDACIONES:
- Se sugiere control anual.